Edad: 59 años
Motivo del estudio: Biopsia de mama izquierda hace 4 años
Antecedentes familiares: Tía(s)
Terapia hormonal: No
FUM: hace 1 año
Número de hijos: 11
MAMOGRAFÍA DIGITALIZADA BILATERAL CRÁNEO-CAUDAL Y MEDIO LATERAL OBLÍCUAS
Las mamas están compuestas por sectores dispersos de densidad fibroglandular (tipo b).
En la región retroareolar de la mama izquierda, se visualizan dos imágenes de densidad metálica, compatibles con clips quirúrgicos, a correlacionar con antecedente de la paciente.
No se observan calcificaciones sospechosas.
Se evidencian calcificaciones vasculares incipientes y puntiformes aisladas en ambas mamas.
Imágenes nodulares con caracteres ganglionares en ambas regiones pectoaxilares.
Sin cambios significativos con respecto a mamografía anterior.
CONCLUSIÓN:
- Calcificaciones con caracteres benignos en ambas mamas.
Última ecografía mamaria con la contamos informa papilomas intraductales benignos en mama izquierda.
- Bi-rads 2 (según la ACR).
RECOMENDACIONES:
- Se sugiere correlación con ecografía mamaria actualizada y control mamográfico anual.